Edad: 55 años
Indicación: Control
Historia familiar: Madre
Tratamiento hormonal: No
FUM: hace 1 año
Hijos: 2

MAMOGRAFÍA DIGITAL BILATERAL CRÁNEO-CAUDAL Y MEDIO LATERAL OBLÍCUAS
NO SE OBSERVAN ALTERACIONES CUTÁNEAS NI DEL MAMELÓN.-
LAS MAMAS SE PRESENTAN HETEROGÉNEAMENTE DENSAS QUE PODRÍAN OCULTAR ALGUNOS NÓDULOS PEQUEÑOS (MAMAS TIPO C).-
NO SE OBSERVAN  CALCIFICACIONES SOSPECHOSAS.-
SE EVIDENCIAN CALCIFICACIONES PUNTIFORMES AISLADAS EN AMBAS MAMAS.-
EN LA REGIÓN PECTOAXILAR IZQUIERDA IMPRESIONA ESTROMA MAMARIO ESCASO, COMPATIBLE CON MAMA ECTÓPICA.-
LAS REGIONES PECTOAXILARES ABARCADAS SE PRESENTAN LIBRES.-
SIN CAMBIOS SIGNIFICATIVOS CON RESPECTO A MAMOGRAFÍAS ANTERIORES REALIZADAS EN EL 2016 Y 2018.-
CONCLUSIÓN:
- MAMAS CON ÁREAS DENSAS.
- CALCIFICACIONES CON CARACTERES BENIGNOS EN AMBAS MAMAS.
- IMAGEN SUGERENTE DE MAMA AXILAR IZQUIERDA.
- BI-RADS 2 (Según la ACR).
RECOMENDACIONES:
- SE SUGIERE CORRELACIÓN CON ECOGRAFÍA MAMARIA DEBIDO AL PATRÓN MAMOGRÁFICO.